EDAD: 39 años
MOTIVO: Primer control mamográfico
HISTORIA FAMILIAR: No
TRATAMIENTO HORMONAL: No
ÚLTIMA MENSTRUACIÓN: el mes pasado
NÚMERO DE HIJOS: 1
MAMOGRAFÍA DIGITAL BILATERAL CRÁNEO-CAUDAL Y MEDIO LATERAL OBLÍCUAS
NO SE OBSERVAN ALTERACIONES CUTÁNEAS NI DEL MAMELÓN.
LAS MAMAS SON MUY DENSAS, LO QUE DISMINUYE LA SENSIBILIDAD MAMOGRÁFICA (TIPO D).
NO SE OBSERVAN CALCIFICACIONES SOSPECHOSAS.
SE EVIDENCIAN CALCIFICACIONES PUNTIFORMES AISLADAS EN AMBAS MAMAS.
IMÁGENES NODULARES CON CARACTERES GANGLIONARES EN AMBAS REGIONES PECTOAXILARES.
CONCLUSIÓN:
- MAMAS DENSAS.
- CALCIFICACIONES CON CARACTERES BENIGNOS EN AMBAS MAMAS.
- ECOGRAFÍA MAMARIA PRACTICADA EN EL DÍA DE HOY INFORMA IMAGEN NODULAR SÓLIDACONOCIDA Y SIN CAMBIOS EN MAMA IZQUIERDA. BI-RADS 2 (Según la ACR).
RECOMENDACIONES:
- SE SUGIERE CONTROLES SEGÚN CRITERIO DEL MÉDICO TRATANTE.